Edad: 52 años
Indicación: Primer control mamográfico
Antecedentes familiares: No
Tratamiento hormonal: No
FUM: hace más de 1 año
Hijos: 2
MAMOGRAFÍA DIGITALIZADA BILATERAL CRÁNEO-CAUDAL Y MEDIO LATERAL OBLÍCUAS
No se observan alteraciones cutáneas ni del pezón.
Las mamas están compuestas por sectores dispersos de densidad fibroglandular (ACR tipo b).
En ambas mamas se visualizan algunas opacidades nodulares ovaladas, isodensas y de márgenes oscurecidos, que miden entre 4 y 6 mm de diámetro mayor.
En el CSE, plano posterior de la mama izquierda, se visualizan calcificaciones con tendencia a la agrupación, las cuales requerirán de incidencias complementarias magnificadas.
Se evidencian calcificaciones vasculares incipientes y puntiformes difusas en ambas mamas.
Las regiones pectoaxilares abarcadas se presentan libres.
No se cuenta con estudios previos para informe comparativo.
CONCLUSIÓN:
- Opacidades nodulares de naturaleza a determinar en ambas mamas.
- Calcificaciones con tendencia a la agrupación en la mama izquierda.
- BI-RADS ® 0 (según la ACR). Requerirá de estudios complementarios.
RECOMENDACIONES:
- Se sugiere ecografía mamaria e incidencias con magnificación del CSE de la mama izquierda, para mejor caracterización de las calcificaciones y posterior recategorización.